Edad: 53 años
Motivo: Cirugía conservadora de mama izquierda por Cancer
Historia familiar: Prima(s)
Tratamiento hormonal: T4
FUM: hace 6 años
Número de hijos: 1
MAMOGRAFÍA DIGITALIZADA BILATERAL CRÁNEO-CAUDAL Y MEDIO LATERAL OBLÍCUAS
Las mamas están compuestas por sectores dispersos de densidad fibroglandular (ACR tipo b).
En la región periareolar y CSE de la mama izquierda, se visualiza retracción y engrosamiento cutáneo, con ligera distorsión de la arquitectura parenquimatosa, asociada a material de sutura, a correlacionar con antecedente quirúrgico.
No se visualizan calcificaciones sospechosas.
Se evidencian calcificaciones aisladas con caracteres de benignidad en ambas mamas.
Imágenes nodulares con caracteres ganglionares en la región pectoaxilar derecha.
Sin cambios significativos con respecto a mamografía anterior.
CONCLUSIÓN:
- Área de distorsión parenquimatosa en mama izquierda, en probable relación a cambios posquirúrgicos.
- Calcificaciones con caracteres benignos en ambas mamas.
- BI-RADS ® 2 (según la ACR).
RECOMENDACIONES:
- Se sugiere control anual.